Edad: 65 años
Motivo del estudio: Control
Historia familiar: Prima(s)
Terapia hormonal: No
FUM: hace 17 años

MAMOGRAFÍA DIGITALIZADA BILATERAL CRÁNEO-CAUDAL Y MEDIO LATERAL OBLÍCUAS
No se observan alteraciones cutáneas ni del pezón.
Las mamas están compuestas por tejido adiposo casi en su totalidad (ACR tipo a).
No se visualizan calcificaciones sospechosas de malignidad.
Se evidencian calcificaciones vasculares incipientes y puntiformes aisladas en ambas mamas y dos calcificaciones anulares, una en cada mama.
Las regiones pectoaxilares fueron escasamente abarcadas, observándose parcialmente algunas imágenes nodulares, con caracteres ganglionares, en el lado derecho.
No se cuenta con estudios previos para informe comparativo.
CONCLUSIÓN:
- Calcificaciones con caracteres benignos en ambas mamas.
- BI-RADS ® 2 (según la ACR).
RECOMENDACIONES:
- Se sugiere control anual.